Edad: 40 años
Motivo del estudio: Primer control mamográfico
Antecedentes familiares: No
Tratamiento hormonal: No
Última menstruación: este mes
Hijos: 1

MAMOGRAFÍA DIGITAL BILATERAL CRÁNEO-CAUDAL Y MEDIO LATERAL OBLÍCUAS
NO SE OBSERVAN ALTERACIONES CUTÁNEAS NI DEL MAMELÓN.
LAS MAMAS ESTÁN COMPUESTAS POR SECTORES DISPERSOS DE DENSIDAD FIBROGLANDULAR (MAMAS TIPO B).
EN EL CSE, PLANO POSTERIOR DE LA MAMA DERECHA, SE VISUALIZAN DOS IMÁGENES NODULARES OVALADAS, ISODENSAS, CIRCUNSCRITAS, DE 5 Y 6 MM DE DIÁMETRO MAYOR, CON CARACTERES DE GANGLIOS LINFÁTICOS INTRAMAMARIOS.
NO SE OBSERVAN CALCIFICACIONES SOSPECHOSAS.
SE EVIDENCIAN CALCIFICACIONES ANULARES Y PUNTIFORMES AISLADAS EN AMBAS MAMAS.
IMÁGENES NODULARES CON CARACTERES GANGLIONARES EN AMBAS REGIONES PECTOAXILARES.
CONCLUSIÓN:
- IMÁGENES NODULARES CON CARACTERES DE GLI EN MAMA DERECHA.
- CALCIFICACIONES CON CARACTERES BENIGNOS EN AMBAS MAMAS.
- BI-RADS 2 (Según la ACR).
RECOMENDACIONES:
- SE SUGIERE CONTROLES HABITUALES.